Motivo: Control
Historia familiar: No
Tratamiento hormonal: No
Última menstruación: hace 4 años
Hijos: 3
MAMOGRAFÍA DIGITAL BILATERAL CRÁNEO-CAUDAL Y MEDIO LATERAL OBLÍCUAS
NO SE OBSERVAN ALTERACIONES CUTÁNEAS NI DEL MAMELÓN.
LAS MAMAS ESTÁN COMPUESTAS POR SECTORES DISPERSOS DE DENSIDAD FIBROGLANDULAR (MAMAS TIPO B).
NO SE OBSERVAN CALCIFICACIONES SOSPECHOSAS.
SE VISUALIZAN CALCIFICACIONES PUNTIFORMES AISLADAS EN AMBAS MAMAS.
IMÁGENES NODULARES CON CARACTERES GANGLIONARES EN AMBAS REGIONES PECTOAXILARES.
AMBAS REGIONES PECTOAXILARES LIGERAMENTE PROMINENTES, A EXPENSAS DE TEJIDO ADIPOSO.
CONCLUSIÓN:
- CALCIFICACIONES CON CARACTERES BENIGNOS EN AMBAS MAMAS.
- BI-RADS 2 (Según la ACR).
RECOMENDACIONES:
- SE SUGIERE CONTROL MAMOGRÁFICO ANUAL.